Edad: 45 años
Motivo: Control
Historia familiar: Tía(s)
Terapia hormonal: No
Última menstruación: este mes
Hijos: 4

MAMOGRAFÍA DIGITAL BILATERAL CRÁNEO-CAUDAL Y MEDIO LATERAL OBLÍCUAS
NO SE OBSERVAN ALTERACIONES CUTÁNEAS NI DEL MAMELÓN.
LAS MAMAS ESTÁN COMPUESTAS POR SECTORES DISPERSOS DE DENSIDAD FIBROGLANDULAR, OBSERVÁNDOSE MAYOR CONFLUENCIA ESTROMAL EN AMBOS CUADRANTES SUPEROEXTERNOS (MAMAS TIPO B).
NO SE OBSERVAN CALCIFICACIONES SOSPECHOSAS.
IMÁGENES NODULARES CON CARACTERES GANGLIONARES EN REGIONES PECTOAXILARES.
SIN CAMBIOS SIGNIFICATIVOS CON RESPECTO A MAMOGRAFÍA ANTERIOR REALIZADA EL 10-03-21 EN ESTE MISMO SERVICIO.
CONCLUSIÓN:
- MAMOGRAFÍA DENTRO DE LOS PARÁMETROS NORMALES PARA LA EDAD DE LA PACIENTE.
- BI-RADS 1 (Según la ACR).
RECOMENDACIONES:
- SE SUGIERE CORRELACIÓN CON ECOGRAFÍA MAMARIA Y CONTROL MAMOGRÁFICO ANUAL.